Edad: 50 años
Motivo del estudio: Control
Historia familiar: No
Tratamiento hormonal: T4
Última menstruación: el mes pasado
Número de hijos: 2
MAMOGRAFÍA DIGITAL BILATERAL CRÁNEO-CAUDAL Y MEDIO LATERAL OBLÍCUAS
NO SE OBSERVAN ALTERACIONES CUTÁNEAS.IMPRESIONA PEZÓN UMBILICADO IZQUIERDO.
LAS MAMAS ESTÁN COMPUESTAS POR SECTORES DISPERSOS DE DENSIDAD FIBROGLANDULAR (TIPO B).
NO SE OBSERVAN CALCIFICACIONES SOSPECHOSAS.
SE VISUALIZAN CALCIFICACIONES PUNTIFORMES AISLADAS EN AMBAS MAMAS.
IMÁGENES NODULARES CON CARACTERES GANGLIONARES EN AMBAS REGIONES PECTOAXILARES.
CONCLUSIÓN:
- CALCIFICACIONES CON CARACTERES BENIGNOS EN AMBAS MAMAS.
- BI-RADS 2 (Según la ACR).
RECOMENDACIONES:
- SE SUGIERE CORRELACIÓN CON ECOGRAFÍA MAMARIA Y CONTROLES HABITUALES.